Edad: 36 años
Motivo del estudio: Primer control mamográfico
Antecedentes familiares: No
Terapia hormonal: No
Última menstruación: el mes pasado
Número de hijos: 0

MAMOGRAFÍA DIGITAL BILATERAL CRÁNEO-CAUDAL Y MEDIO LATERAL OBLÍCUAS
NO SE OBSERVAN ALTERACIONES CUTÁNEAS NI DEL MAMELÓN.
LAS MAMAS SE PRESENTAN HETEROGÉNEAMENTE DENSAS QUE PODRÍA OCULTAR ALGUNOS NÓDULOS PEQUEÑOS (MAMAS TIPO C).
EN AMBAS MAMAS SE VISUALIZAN VARIAS IMÁGENES NODULARES OVALADAS, ISODENSAS Y DE MÁRGENES OSCURECIDOS, LA DE MAYOR TAMAÑO Y MEJOR DELIMITACIÓN SE EVIDENCIA EN LA INCIDENCIA MLO, UNIÓN DE CUADRANTES, PLANO PROFUNDO DE LA MAMA DERECHA, Y MIDE 14 MM DE DIÁMETRO MAYOR.
NO SE OBSERVAN CALCIFICACIONES SOSPECHOSAS.
IMÁGENES NODULARES CON CARACTERES GANGLIONARES EN AMBAS REGIONES PECTOAXILARES.
CONCLUSIÓN:
- MAMAS CON ÁREAS DENSAS.
- IMÁGENES NODULARES DE NATURALEZA A DETERMINAR EN AMBAS MAMAS.
- BI-RADS 0 (Según la ACR). Requerirá de estudio complementario.
RECOMENDACIONES:
- SE SUGIERE ECOGRAFÍA MAMARIA PARA POSTERIOR RECATEGORIZACIÓN.